EDAD: 67 años
INDICACIÓN: Control
HISTORIA FAMILIAR: No
TRATAMIENTO HORMONAL: No
ÚLTIMA MENSTRUACIÓN: hace 15 años
NÚMERO DE HIJOS: 2
MAMOGRAFÍA DIGITAL BILATERAL CRÁNEO-CAUDAL Y MEDIO LATERAL OBLÍCUAS
NO SE OBSERVAN ALTERACIONES CUTÁNEAS NI DEL MAMELÓN.
LAS MAMAS ESTÁN COMPUESTAS POR SECTORES DISPERSOS DE DENSIDAD FIBROGLANDULAR (MAMAS TIPO B).
NO SE OBSERVAN CALCIFICACIONES SOSPECHOSAS.
SE VISUALIZAN CALCIFICACIONES PUNTIFORMES AISLADAS EN AMBAS MAMAS.
IMÁGENES NODULARES CON CARACTERES GANGLIONARES, EN AMBAS REGIONES PECTOAXILARES.
SIN CAMBIOS SIGNIFICATIVOS CON RESPECTO A MAMOGRAFÍA ANTERIOR REALIZADA EL 02-04-19 EN ESTE MISMO SERVICIO.
CONCLUSIÓN:
- CALCIFICACIONES CON CARACTERES BENIGNOS EN AMBAS MAMAS.
- BI-RADS 2 (Según la ACR).
RECOMENDACIONES:
- SE SUGIERE CONTROL MAMOGRÁFICO ANUAL.